Edad: 64 años
Indicación: Mastectomía derecha por Cancer hace 15 años
Antecedentes familiares: No
Tratamiento hormonal: No
FUM: hace 15 años
Número de hijos: 3

MAMOGRAFÍA DIGITALIZADA IZQUIERDA CRÁNEO-CAUDAL, MEDIO LATERAL OBLÍCUA Y LATERAL ESTRICTA
No se observan alteraciones cutáneas ni del pezón.
La mama está compuesta por sectores dispersos de densidad fibroglandular (ACR tipo c).
No se observan calcificaciones sospechosas.
Se visualizan calcificaciones puntiformes aisladas.
Imágenes nodulares con caracteres ganglionares, en la región pectoaxilar.
CONCLUSIÓN:
- Calcificaciones con caracteres benignos.
- BI-RADS ® 2 (según la ACR).
RECOMENDACIONES:
- Se sugiere control anual.